EDAD: 64 años
MOTIVO DEL ESTUDIO: Control
HISTORIA FAMILIAR: No
TERAPIA HORMONAL: No
ÚLTIMA MENSTRUACIÓN: hace 19 años
NÚMERO DE HIJOS: 2

MAMOGRAFÍA DIGITAL BILATERAL CRÁNEO-CAUDAL Y MEDIO LATERAL OBLÍCUAS
NO SE OBSERVAN ALTERACIONES CUTÁNEAS NI DEL MAMELÓN.
LAS MAMAS ESTÁN COMPUESTAS POR SECTORES DISPERSOS DE DENSIDAD FIBROGLANDULAR (MAMAS TIPO B).
EN AMBAS MAMAS IMPRESIONAN ALGUNAS OPACIDADES NODULARES OVALADAS, ISODENSAS Y DE MÁRGENES OSCURECIDOS, QUE MIDEN ENTRE 3 Y 7 MM DE DIÁMETRO MAYOR, LAS CUALES REQUERIRÁN DE EVALUACIÓN ECOGRÁFICA.
NO SE OBSERVAN CALCIFICACIONES SOSPECHOSAS.
SE VISUALIZAN CALCIFICACIONES ANULARES EN LA MAMA IZQUIERDA Y PUNTIFORMES AISLADAS EN AMBAS MAMAS.
IMÁGENES NODULARES CON CARACTERES GANGLIONARES, EN AMBAS REGIONES PECTOAXILARES.
SIN CAMBIOS SIGNIFICATIVOS CON RESPECTO A MAMOGRAFÍA ANTERIOR REALIZADA EN FECHA 09-05-18 EN ESTE MISMO SERVICIO.
CONCLUSIÓN:
- OPACIDADES NODULARES DE NATURALEZA A DETERMINAR EN AMBAS MAMAS.
- CALCIFICACIONES CON CARACTERES BENIGNOS EN AMBAS MAMAS.
- BI-RADS 0 (Según la ACR). Requerirá de estudio complementario.
RECOMENDACIONES:
- SE SUGIERE ECOGRAFÍA MAMARIA PARA POSTERIOR RECATEGORIZACIÓN.